Edad: 72 años
Motivo del estudio: Control
Antecedentes familiares: No
Terapia hormonal: No
FUM: hace 28 años
Hijos: 6
MAMOGRAFÍA DIGITALIZADA BILATERAL CRÁNEO-CAUDAL Y MEDIO LATERAL OBLÍCUAS
No se observan alteraciones cutáneas ni del pezón.
Las mamas están compuestas por tejido adiposo casi en su totalidad (ACR tipo a).
No se visualizan calcificaciones sospechosas de malignidad.
Se evidencian calcificaciones vasculares incipientes y puntiformes aisladas en ambas mamas.
Imágenes nodulares con caracteres ganglionares en ambas regiones pectoaxilares.
Regiones pectoaxilares prominentes, a expensas de tejido adiposo.
Sin cambios significativos con respecto a mamografía anterior.
CONCLUSIÓN:
- Calcificaciones con caracteres benignos en ambas mamas.
- BI-RADS ® 2 (según la ACR).
RECOMENDACIONES:
- Se sugiere control mamográfico anual.